Edad: 56 años
Indicación: Paciente refiere cirugía de la mama izquierda, se observa cicatriz
Historia familiar: No
Tratamiento hormonal: T4
Última menstruación: hace 3 años
Número de hijos: 2
MAMOGRAFÍA DIGITALIZADA BILATERAL CRÁNEO-CAUDAL Y MEDIO LATERAL OBLÍCUAS
Las mamas están compuestas por sectores dispersos de densidad fibroglandular (ACR tipo b).
No se visualizan calcificaciones sospechosas de malignidad.
Se evidencian calcificaciones puntiformes aisladas en ambas mamas y una calcificación anular, compatible con quiste oleoso, en la mama derecha.
Imágenes nodulares con caracteres ganglionares en ambas regiones pectoaxilares, el del lado izquierdo parcialmente visualizado.
Regiones pectoaxilares ligeramente prominentes, a expensas de tejido adiposo.
No se cuenta con estudios anteriores para informe comparativo.
CONCLUSIÓN Y VALORACIÓN:
- Calcificaciones con caracteres benignos en ambas mamas.
- BI-RADS ® 2 (según la ACR).
RECOMENDACIONES:
- Se sugiere correlación con ecografía mamaria y control mamográfico anual.